EDAD: 54 años
MOTIVO DEL ESTUDIO: Control
HISTORIA FAMILIAR: No
TERAPIA HORMONAL: No
ÚLTIMA MENSTRUACIÓN: hace 9 años
NÚMERO DE HIJOS: 2

MAMOGRAFÍA DIGITALIZADA BILATERAL CRÁNEO-CAUDAL Y MEDIO LATERAL OBLÍCUAS
No se observan alteraciones cutáneas ni del pezón.
Las mamas están compuestas por tejido adiposo casi en su totalidad, observándose restos de tejido glandular en ambas regiones retroareolares (mamas tipo a).
En el CSE, plano medio de ambas mamas, se visualizan dos pequeñas imágenes nodulares ovaladas, isodensas, circunscriptas, de 5 mm de diámetro mayor cada una, con caracteres de ganglios linfáticos intramamarios.
No se observan calcificaciones sospechosas.
Se evidencian calcificaciones vasculares incipientes y puntiformes aisladas en ambas mamas.
Imágenes nodulares con caracteres ganglionares en ambas regiones pectoaxilares.
Sin cambios significativos con respecto a mamografía anterior.
CONCLUSIÓN:
- Imágenes nodulares con caracteres de GLI en ambas mamas.
- Calcificaciones con caracteres benignos en ambas mamas.
- Bi-rads 2 (según la ACR).
RECOMENDACIONES:
- Se sugiere control anual.